Edad: 61 años
Motivo del estudio: Cirugía conservadora de mama derecha y vaciamiento ganglionar por carcinoma ductal infiltrante metastásico, según resultado de anatomía patológica
Antecedentes familiares: No
Terapia hormonal: No
FUM: hace 14 años
Número de hijos: 10
MAMOGRAFÍA DIGITALIZADA BILATERAL CRÁNEO-CAUDAL Y MEDIO LATERAL OBLÍCUAS
Las mamas están compuestas por tejido adiposo casi en su totalidad (mamas tipo a).
Mama derecha: Con engrosamiento trabecular y cutáneo difuso, en probable relación a edema. En región pectoaxilar se observa retracción cutánea y en CSE área de distorsión parenquimatosa, a correlacionar con antecedente quirúrgico de la paciente.
No se observan calcificaciones sospechosas.
Se evidencian calcificaciones vasculares incipientes en ambas mamas.
Imágenes nodulares con caracteres ganglionares en ambas regiones pectoaxilares.
CONCLUSIÓN:
- Área de distorsión parenquimatosa en mama derecha, en probable relación a cambios posquirúrgicos.
- Calcificaciones con caracteres benignos en ambas mamas.
- Bi-rads 2 (según la ACR).
RECOMENDACIONES:
- Se sugiere correlación con ecografía mamaria actualizada y controles según criterio del médico tratante.